Edad: 50 años
Motivo: Control
Antecedentes familiares: Hermana(s)
Terapia hormonal: No
FUM: hace 4 años
Hijos: 3
MAMOGRAFÍA DIGITAL BILATERAL CRÁNEO-CAUDAL Y MEDIO LATERAL OBLÍCUAS
NO SE OBSERVAN ALTERACIONES CUTÁNEAS NI DEL MAMELÓN.
LAS MAMAS SE PRESENTAN HETEROGÉNEAMENTE DENSAS QUE PODRÍA OCULTAR ALGUNOS NÓDULOS PEQUEÑOS (MAMAS TIPO C).
NO SE OBSERVAN CALCIFICACIONES SOSPECHOSAS.
IMAGEN NODULAR CON CARÁCTER GANGLIONAR, EN LA REGIÓN PECTOAXILAR IZQUIERDA.
SIN CAMBIOS SIGNIFICATIVOS CON RESPECTO A MAMOGRAFÍA ANTERIOR DEL 10-12-20.
CONCLUSIÓN:
- MAMAS CON ÁREAS DENSAS.
- BI-RADS 1 (Según la ACR).
RECOMENDACIONES:
- SE SUGIERE CORRELACIÓN CON ECOGRAFÍA MAMARIA DEBIDO AL PATRÓN MAMOGRÁFICO.